EDAD: 57 años
MOTIVO: Control
ANTECEDENTES FAMILIARES: No
TRATAMIENTO HORMONAL: No
ÚLTIMA MENSTRUACIÓN: hace 7 años
NÚMERO DE HIJOS: 2
MAMOGRAFÍA DIGITALIZADA BILATERAL CRÁNEO-CAUDAL Y MEDIO LATERAL OBLÍCUAS
No se observan alteraciones cutáneas ni del pezón.
Las mamas se presentan heterogéneamente densas que podría ocultar algunos nódulos pequeños (ACR tipo c).
Se evidencian calcificaciones puntiformes aisladas en ambas mamas.
No se visualizan calcificaciones sospechosas de malignidad.
Imagen nodular visualizado parcialmente, con carácter ganglionar, en la región pectoaxilar derecha.
Sin cambios significativos con respecto a mamografía anterior.
Última ecografía mamaria con la que contamos informa estudio ecográfico sin alteraciones llamativas.
CONCLUSIÓN Y VALORACIÓN:
- Mamas con áreas densas.
- Calcificaciones con caracteres benignos en ambas mamas.
- BI-RADS ® 2 (según la ACR).
RECOMENDACIONES:
- Se sugiere control anual.